Edad: 90 años o más
Motivo del estudio: Paciente refiere biopsia de nódulo de mama derecha hace 5 años, no contamos con resultado del mismo
Antecedentes familiares: No
Tratamiento hormonal: No
Última menstruación: hace 41 años
Hijos: 3

MAMOGRAFÍA DIGITALIZADA BILATERAL CRÁNEO-CAUDAL Y MEDIO LATERAL OBLÍCUAS
Mamas asimétricas, siendo la de mayor tamaño la del lado izquierdo.
Las mamas están compuestas por tejido adiposo casi en su totalidad (ACR tipo a).
En la incidencia MLO, región superior, plano posterior de la mama derecha, se observa una imagen nodular ovalada, isodensa, circunscrita, de 6 mm de diámetro mayor (¿ganglio linfático?).
Se evidencian calcificaciones vasculares incipientes y puntiformes difusas en ambas mamas.
No se visualizan calcificaciones sospechosas de malignidad.
Las regiones pectoaxilares fueron escasamente abarcadas.
No se cuenta con estudios previos para informe comparativo.
IMPRESIÓN DIAGNÓSTICA Y VALORACIÓN:
- Imagen nodular, de aspecto benigno, en la mama derecha.
- Calcificaciones con caracteres benignos en ambas mamas.
- BI-RADS ® 0 (según la ACR). Requerirá de imágenes adicionales.
RECOMENDACIONES:
- Se sugiere correlación con ecografía mamaria o con estudios anteriores para posterior recategorización.